Edad: 43 años
Motivo del estudio: Control
Historia familiar: No
Tratamiento hormonal: No
FUM: este mes
Número de hijos: 4

MAMOGRAFÍA DIGITALIZADA BILATERAL CRÁNEO-CAUDAL Y MEDIO LATERAL OBLÍCUAS
No se observan alteraciones cutáneas ni del pezón.
Las mamas están compuestas por sectores dispersos de densidad fibroglandular (ACR tipo b).
En el CSE, plano posterior de la mama izquierda, se visualiza una pequeña imagen nodular redondeada, isodensa, circunscrita, de 3 mm de diámetro, con caracteres de ganglio linfático intramamario.
No se evidencian calcificaciones sospechosas de malignidad.
Imágenes nodulares con caracteres ganglionares, en ambas regiones pectoaxilares.
No se cuenta con mamografía previa para informe comparativo.
Ecografía mamaria realizada en la fecha de hoy informa mamas ecográficamente normales.
CONCLUSIÓN Y VALORACIÓN:
- Imagen nodular con carácter de GLI en la mama izquierda.
- BI-RADS ® 2 (según la ACR).
RECOMENDACIONES:
- Se sugiere control anual.